EDAD: 44 años
INDICACIÓN: Control
ANTECEDENTES FAMILIARES: No
TRATAMIENTO HORMONAL: No
ÚLTIMA MENSTRUACIÓN: el mes pasado
HIJOS: 3
MAMOGRAFÍA DIGITALIZADA BILATERAL CRÁNEO-CAUDAL Y MEDIO LATERAL OBLÍCUAS
No se observan alteraciones cutáneas ni del pezón.
Las mamas se presentan heterogéneamente densas que podría ocultar algunos nódulos pequeños (ACR tipo c).
En el CSE, plano posterior de la mama izquierda, visualiza una imagen nodular ovalada, isodensa, circunscrita, de 9 mm de diámetro mayor.
No se evidencian calcificaciones sospechosas de malignidad.
Imágenes nodulares con caracteres ganglionares, en la región pectoaxilar izquierda.
No se cuenta con estudios previos para informe comparativo.
IMPRESIÓN DIAGNÓSTICA Y VALORACIÓN:
- Mamas con áreas densas.
- Imagen nodular, de naturaleza a determinar, en la mama izquierda.
- BI-RADS ® 0 (según la ACR). Requerirá de estudio complementario.
RECOMENDACIONES:
- Se sugiere ecografía mamaria para posterior recategorización.